Edad: 70 años
Motivo: Control
Historia familiar: No
Tratamiento hormonal: No
Última menstruación: hace 22 años
Hijos: 2

MAMOGRAFÍA DIGITAL BILATERAL CRÁNEO-CAUDAL Y MEDIO LATERAL OBLÍCUAS
NO SE OBSERVAN ALTERACIONES CUTÁNEAS NI DEL MAMELÓN.
LAS MAMAS ESTÁN COMPUESTAS POR SECTORES DISPERSOS DE DENSIDAD FIBROGLANDULAR (MAMAS TIPO B).
EN LA INCIDENCIA MLO, REGIÓN SUPERIOR, PLANO POSTERIOR DE LA MAMA DERECHA SE VISUALIZA UNA PEQUEÑA IMAGEN NODULAR REDONDEADA, ISODENSA, CIRCUNSCRIPTA, DE 3 MM DE DIÁMETRO, CON CARACTERES DE GANGLIO LINFÁTICO INTRAMAMARIO.
EN LA UNIÓN DE CUADRANTES INTERNOS, PLANO ANTERIOR DE LA MAMA DERECHA, SE OBSERVA UN ÁREA DE ASIMETRÍA FOCAL, YA VISUALIZADO EN ESTUDIOS PREVIOS.
NO SE OBSERVAN CALCIFICACIONES SOSPECHOSAS.
SE EVIDENCIAN CALCIFICACIONES VASCULARES INCIPIENTES Y PUNTIFORMES AISLADAS EN AMBAS MAMAS.
IMÁGENES NODULARES VISUALIZADOS PARCIALMENTE, CON CARACTERES GANGLIONARES, EN LA REGIÓN PECTOAXILAR IZQUIERDA.
SIN CAMBIOS SIGNIFICATIVOS CON RESPECTO A MAMOGRAFÍAS ANTERIORES REALIZADAS EN EL 2018, 2019 Y 2020 EN ESTE MISMO SERVICIO.
CONCLUSIÓN:
-  IMAGEN NODULAR CON CARÁCTER DE GLI EN MAMA DERECHA.
- ÁREA DE DENSIDAD FOCAL ASIMÉTRICA SIN CAMBIOS EN MAMA DERECHA.
- CALCIFICACIONES CON CARACTERES BENIGNOS EN AMBAS MAMAS.
- BI-RADS 2 (Según la ACR).
RECOMENDACIONES:
- SE SUGIERE CONTROL MAMOGRÁFICO ANUAL.